Edad: 71 años
Motivo del estudio: Control
Antecedentes familiares: Hermana(s)
Tratamiento hormonal: No
Última menstruación: hace 26 años
Hijos: 1

MAMOGRAFÍA DIGITALIZADA BILATERAL CRÁNEO-CAUDAL Y MEDIO LATERAL OBLÍCUAS
Las mamas están compuestas por tejido adiposo casi en su totalidad (ACR tipo a).
En ambas mamas se observan algunas pequeñas opacidades nodulares ovaladas, isodensas y de márgenes oscurecidos, que miden en promedio 5 mm de diámetro mayor.
En el CSE, plano anterior de la mama derecha, impresiona un área de asimetría focal, la cual requerirá de evaluación complementaria.
Se evidencian calcificaciones vasculares incipientes y algunas lineales gruesas, en ambas mamas.
No se visualizan calcificaciones sospechosas de malignidad.
Imágenes nodulares con caracteres ganglionares, en la región pectoaxilar derecha.
No se cuenta con estudios previos para informe comparativo.
CONCLUSIÓN Y VALORACIÓN:
- Opacidades nodulares de naturaleza a determinar en ambas mamas.
- Área de asimetría focal en mama derecha.
- Calcificaciones con caracteres benignos en ambas mamas.
- BI-RADS ® 0 (según la ACR). Requerirá de estudio complementario.
RECOMENDACIONES:
- Se sugiere correlación con ecografía mamaria para posterior recategorización.